Edad: 40 años
Indicación: Paciente refiere cirugía de mama izquierda por nódulo
Antecedentes familiares: Tía(s)
Tratamiento hormonal: No
Hijos: 1
MAMOGRAFÍA DIGITAL BILATERAL CRÁNEO-CAUDAL Y MEDIO LATERAL OBLÍCUAS
Las mamas se presentan heterogéneamente densas que podrían ocultar algunos nódulos pequeños (mamas tipo c).
En ambas mamas impresionan algunas opacidades nodulares ovaladas, isodensas y de márgenes oscurecidos, que miden entre 4 y 7 mm de diámetro mayor, ya visualizadas en mamografía anterior.
No se observan calcificaciones sospechosas.
Se evidencian calcificaciones redondeadas aisladas en ambas mamas.
Imágenes nodulares con caracteres ganglionares, en ambas regiones pectoaxilares.
CONCLUSIÓN:
- Mamas con áreas densas.
- Opacidades nodulares de naturaleza a determinar en ambas mamas.
- Calcificaciones con caracteres benignos en ambas mamas.
- Bi-rads 0 (según la ACR). Requerirá de estudio complementario.
RECOMENDACIONES:
- Se sugiere ecografía mamaria para posterior recategorización.